Edad: 50 años
Motivo del estudio: Control
Historia familiar: No
Tratamiento hormonal: No
FUM: este mes
Número de hijos: 0

MAMOGRAFÍA DIGITAL BILATERAL CRÁNEO-CAUDAL Y MEDIO LATERAL OBLÍCUAS
LAS MAMAS SE PRESENTAN DENSAS, LO QUE DISMINUYE LA SENSIBILIDAD MAMOGRÁFICA (MAMAS TIPO D).-
NO SE OBSERVAN  CALCIFICACIONES SOSPECHOSAS.-
SE VISUALIZAN CALCIFICACIONES PUNTIFORMES AISLADAS EN AMBAS MAMAS.-
IMÁGENES NODULARES CON CARACTERES GANGLIONARES EN LA REGIÓN PECTOAXILAR DERECHA.-
CONCLUSIÓN:
- MAMAS DENSAS.-
- CALCIFICACIONES CON CARACTERES BENIGNOS EN AMBAS MAMAS?.-
- BI-RADS 2 (Según la ACR).-
RECOMENDACIONES:
- SE SUGIERE CORRELACIÓN CON ECOGRAFÍA MAMARIA POR EL PATRÓN MAMOGRÁFICO.